Edad: 61 años
Motivo: Control
Historia familiar: No
Terapia hormonal: No
FUM: hace 22 años
Número de hijos: 6
MAMOGRAFÍA DIGITAL BILATERAL CRÁNEO-CAUDAL Y MEDIO LATERAL OBLÍCUAS
NO SE OBSERVAN ALTERACIONES CUTÁNEAS NI DEL MAMELÓN.
LAS MAMAS ESTÁN COMPUESTAS POR SECTORES DISPERSOS DE DENSIDAD FIBROGLANDULAR (MAMAS TIPO B).
NO SE OBSERVAN CALCIFICACIONES SOSPECHOSAS.
SE VISUALIZAN CALCIFICACIONES VASCULARES Y REDONDEADAS AISLADAS EN AMBAS MAMAS.
IMÁGENES NODULARES CON CARACTERES GANGLIONARES EN LA REGIÓN PECTOAXILAR IZQUIERDA.
SIN CAMBIOS SIGNIFCATIVOS CON RESPECTO A MAMOGRAFÍA ANTERIOR REALIZADA EL 03-06-21 EN ESTE MISMO SERVICIO.
CONCLUSIÓN:
- CALCIFICACIONES CON CARACTERES BENINGNOS EN AMBAS MAMAS.
- BI-RADS 2 (Según la ACR).
RECOMENDACIONES:
- SE SUGIERE CONTROL MAMOGRÁFICO ANUAL.